EDAD: 60 años
MOTIVO: Biopsia y Cx de mama izquierda hace 5 años
HISTORIA FAMILIAR: Tía(s)
TRATAMIENTO HORMONAL: No
FUM: hace 2 años
HIJOS: 11
MAMOGRAFÍA DIGITALIZADA BILATERAL CRÁNEO-CAUDAL Y MEDIO LATERAL OBLÍCUAS
Las mamas están compuestas por tejido adiposo casi en su totalidad (ACR tipo a).
En la región retroareolar de la mama izquierda, se visualizan dos imágenes de densidad metálica, compatibles con clips quirúrgicos, a correlacionar con antecedente de la paciente.
Se evidencian calcificaciones vasculares incipientes en ambas mamas.
No se observan calcificaciones sospechosas de malignidad.
Imágenes nodulares con caracteres ganglionares en ambas regiones pectoaxilares.
Sin cambios significativos con respecto a mamografía anterior.
IMPRESIÓN DIAGNÓSTICA Y VALORACIÓN:
- Calcificaciones con caracteres benignos en ambas mamas.
Última ecografía mamaria con la contamos informa papilomas intraductales benignos en mama izquierda.
- En confrontación mamográfica y ecográfica corresponde a Bi-rads® 2 (según la ACR).
RECOMENDACIONES:
- Se sugiere correlación con ecografía mamaria actualizada y control mamográfico anual.